EDAD: 35 años
MOTIVO DEL ESTUDIO: Nódulos en ambas mamas por ecografía
HISTORIA FAMILIAR: No
TRATAMIENTO HORMONAL: No
ÚLTIMA MENSTRUACIÓN: este mes
NÚMERO DE HIJOS: 1
MAMOGRAFÍA DIGITALIZADA BILATERAL CRÁNEO-CAUDAL Y MEDIO LATERAL OBLÍCUAS
NO SE OBSERVAN ALTERACIONES CUTÁNEAS NI DEL PEZÓN.
LAS MAMAS SON MUY DENSAS, LO QUE DISMINUYE LA SENSIBILIDAD MAMOGRÁFICA (MAMAS TIPO D).
EN AMBAS MAMAS SE VISUALIZAN VARIAS IMÁGENES NODULARES OVALADAS, ISODENSAS Y DE MÁRGENES OSCURECIDOS, LA DE MAYOR TAMAÑO SE UBICA EN EL CII, PLANO MEDIO DE LA MAMA DERECHA, Y MIDE 26 MM DE DIÁMETRO MAYOR.
NO SE OBSERVAN CALCIFICACIONES SOSPECHOSAS.
IMÁGENES NODULARES CON CARACTERES GANGLIONARES, EN AMBAS REGIONES PECTOAXILARES.
CONCLUSIÓN:
- MAMAS DENSAS.
- IMÁGENES NODULARES EN AMBAS MAMAS, LAS CUALES, SEGÚN ÚLTIMA ECOGRAFÍA MAMARIA REALIZADA, CORRESPONDERÍAN A FORMACIONES NODULARES SÓLIDAS EN AMBAS MAMAS Y QUISTES SIMPLES EN LA MAMA IZQUIERDA. BI-RADS 4A (Según la ACR).
RECOMENDACIONES:
- SE SUGIERE CARACTERIZACIÓN HISTOLÓGICA Y CONTROLES SEGÚN CRITERIO DEL MÉDICO TRATANTE.